Edad: 46 años
Motivo del estudio: Control
Historia familiar: Abuela(s)
Tratamiento hormonal: No
FUM: hace 2 años
Número de hijos: 1

MAMOGRAFÍA DIGITALIZADA BILATERAL CRÁNEO-CAUDAL Y MEDIO LATERAL OBLÍCUAS
No se observan alteraciones cutáneas ni del pezón.
Las mamas están compuestas por sectores dispersos de densidad fibroglandular (ACR tipo b).
En ambas mamas impresionan algunas áreas de asimetrías, de aspecto nodular, no descritas en mamografía anterior, y las cuales requerirán de evaluación complementaria.
Se evidencian calcificaciones puntiformes aisladas en ambas mamas.
No se visualizan calcificaciones sospechosas de malignidad.
Imágenes nodulares con caracteres ganglionares en ambas regiones pectoaxilares, algunos parcialmente visualizados.
CONCLUSIÓN Y VALORACIÓN:
- Asimetrías nodulares bilaterales.
- Calcificaciones con caracteres benignos en ambas mamas.
- BI-RADS ® 0 (según la ACR). Requerirá de estudio complementario.
RECOMENDACIONES:
- Se sugiere correlación con ecografía mamaria para posterior recategorización.